EDAD: 58 años
INDICACIÓN: Control
HISTORIA FAMILIAR: No
TRATAMIENTO HORMONAL: No
ÚLTIMA MENSTRUACIÓN: hace 7 años
HIJOS: 3
MAMOGRAFÍA DIGITALIZADA BILATERAL CRÁNEO-CAUDAL Y MEDIO LATERAL OBLÍCUAS
No se observan alteraciones cutáneas ni del pezón.
Las mamas están compuestas por sectores dispersos de densidad fibroglandular (ACR tipo b).
Se evidencia una calcificación redondeada aislada en la mama derecha.
No se visualizan calcificaciones sospechosas de malignidad.
Las regiones pectoaxilares abarcadas se presentan libres.
No se cuenta con mamografía previa para informe comparativo.
Ecografía mamaria practicada en la fecha de hoy informa mamas ecográficamente normales.
IMPRESIÓN DIAGNÓSTICA Y VALORACIÓN:
- Calcificación con carácter benigno en la mama derecha.
- BI-RADS ® 2 (según la ACR).
RECOMENDACIONES:
- Se sugiere control anual.